Edad: 48 años
Motivo: Nódulo en mama derecha
Antecedentes familiares: No
Tratamiento hormonal: No
FUM: este mes
Número de hijos: 2
MAMOGRAFÍA DIGITAL BILATERAL CRÁNEO-CAUDAL Y MEDIO LATERAL OBLÍCUAS
NO SE OBSERVAN ALTERACIONES CUTÁNEAS NI DEL MAMELÓN.
LAS MAMAS SE PRESENTAN HETEROGÉNEAMENTE DENSAS QUE PODRÍAN OCULTAR ALGUNOS NÓDULOS PEQUEÑOS (MAMAS TIPO C).
EN EL CSI, PLANO MEDIO DE LA MAMA DERECHA, SE VISUALIZA UNA IMAGEN NODULAR OVALADA, HIPERDENSA, CIRCUNSCRITA, DE 15 MM DE DIÁMETRO MAYOR, LA CUAL SEGÚN LA PACIENTE YA FUE BIOPSIADA EN OCTUBRE DEL 2021.
NO SE OBSERVAN CALCIFICACIONES SOSPECHOSAS.
SE EVIDENCIAN CALCIFICACIONES PUNTIFORMES AISLADAS EN AMBAS MAMAS.
LAS REGIONES PECTOAXILARES ABARCADAS SE PRESENTAN LIBRES.
CONCLUSIÓN:
- MAMAS CON ÁREAS DENSAS.
- IMAGEN NODULAR EN MAMA DERECHA.
- CALCIFICACIONES CON CARACTERES BENIGNOS EN AMBAS MAMAS.
- BI-RADS 0 (Según la ACR). Requerirá de imágenes adicionales.
RECOMENDACIONES:
- NO CONTAMOS CON ESTUDIOS PREVIOS POR LO CUAL SUGERIMOS CORRELACIÓN CON LOS MISMOS PARA APRECIAR EVOLUCIÓN Y POSTERIOR RECATEGORIZACIÓN.